EDAD: 53 años
INDICACIÓN: Nódulos en ambas mamas
HISTORIA FAMILIAR: No
TERAPIA HORMONAL: No
FUM: hace 5 años
NÚMERO DE HIJOS: 3
MAMOGRAFÍA DIGITAL BILATERAL CRÁNEO-CAUDAL Y MEDIO LATERAL OBLÍCUAS
No se observan alteraciones cutáneas.
Las mamas se presentan heterogéneamente densas que podría ocultar algunos nódulos pequeños (mamas tipo c).
En ambas mamas, más numerosas del lado derecho, impresionan varias imágenes nodulares ovaladas, isodensas, algunas circunscritas y otras y de márgenes oscurecidos, que miden entre 3 y 6 mm de diámetro mayor, ya visualizadas en mamografía anterior.
No se observan calcificaciones sospechosas.
Se evidencian calcificaciones puntiformes aisladas en ambas mamas.
En ambas regiones pectoaxilares impresiona estroma mamario escaso, compatible con mama supernumeraria Tipo IV (clasificación de Kajava).
Imágenes nodulares con caracteres ganglionares en ambas regiones pectoaxilares.
CONCLUSIÓN:
-  Mamas con áreas densas.
- Imágenes nodulares en ambas mamas, las cuales, según ecografía mamaria previa, corresponderían a formaciones quísticas simples.
-  Calcificaciones con caracteres benignos en ambas mamas.
-  Imagen sugerente de mama axilar bilateral.
-  Bi-rads 2 (según la ACR).
RECOMENDACIONES:
- Se sugiere control anual.